Edad: 63 años
Motivo: Control
Historia familiar: No
Terapia hormonal: No
Última menstruación: hace 18 años
Hijos: 3
MAMOGRAFÍA DIGITALIZADA BILATERAL CRÁNEO-CAUDAL Y MEDIO LATERAL OBLÍCUAS
No se observan alteraciones cutáneas ni del pezón.
Las mamas se presentan heterogéneamente densas que podría ocultar algunos nódulos pequeños (ACR tipo c).
En la incidencia CC, región externa, plano medio de la mama izquierda, impresiona un área de asimetría, de aspecto nodular, de 6 mm de diámetro, ya delimitada en mamografía anterior y la cual no presenta cambios significativos.
Se visualizan calcificaciones vasculares incipientes y redondeadas aisladas en ambas mamas.
No se observan calcificaciones sospechosas de malignidad.
Imágenes nodulares con caracteres ganglionares, en la región pectoaxilar derecha.
IMPRESIÓN DIAGNÓSTICA Y VALORACIÓN:
- Mamas con áreas densas.
- Asimetría nodular en mama izquierda, estable.
- Calcificaciones con caracteres benignos en ambas mamas.
- BI-RADS ® 2 (según la ACR).
RECOMENDACIONES:
- Se sugiere correlación con ecografía mamaria y control mamográfico anual.